EDAD: 55 años
MOTIVO DEL ESTUDIO: Primer control mamográfico
HISTORIA FAMILIAR: Tía(s)
TERAPIA HORMONAL: No
ÚLTIMA MENSTRUACIÓN: hace 19 años
HIJOS: 2

MAMOGRAFÍA DIGITALIZADA BILATERAL CRÁNEO-CAUDAL Y MEDIO LATERAL OBLÍCUAS
Las mamas están compuestas por sectores dispersos de densidad fibroglandular (ACR tipo b).
En la región retroareolar y CSE, plano medio de la mama derecha, impresionan dos áreas de asimetrías focales, las cuales podrían corresponder a superposición estromal y requerirán de evaluación complementaria.
Se evidencian calcificaciones vasculares incipientes y puntiformes aisladas en ambas mamas.
No se visualizan calcificaciones sospechosas de malignidad.
Imágenes nodulares con caracteres ganglionares en ambas regiones pectoaxilares.
No se cuenta con estudios previos para informe comparativo.
CONCLUSIÓN Y VALORACIÓN:
- Áreas de asimetrías focales en mama derecha.
- Calcificaciones con caracteres benignos en ambas mamas.
- BI-RADS ® 0 (según la ACR). Requerirá de estudio complementario.
RECOMENDACIONES:
- Se sugiere ecografía mamaria para posterior recategorización.